EDAD: 52 años
MOTIVO: Control
ANTECEDENTES FAMILIARES: Tía(s)
TERAPIA HORMONAL: No
FUM: hace 1 año
NÚMERO DE HIJOS: 2
MAMOGRAFÍA DIGITALIZADA BILATERAL CRÁNEO-CAUDAL Y MEDIO LATERAL OBLÍCUAS
No se observan alteraciones cutáneas.
Las mamas están compuestas por sectores dispersos de densidad fibroglandular (ACR tipo b).
En la incidencia MLO, región superior, plano posterior de la mama derecha, se visualiza un área de asimetría, de aspecto nodular, de 6 mm de diámetro (¿ganglio linfático intramamario?).
No se observan calcificaciones sospechosas de malignidad.
Se evidencian calcificaciones puntiformes aisladas en ambas mamas y anulares en la mama derecha.
Las regiones pectoaxilares abarcadas se presentan libres.
En estudio actual visualizamos una asimetría nodular en la mama derecha, no delimitada en mamografía anterior.
CONCLUSIÓN Y VALORACIÓN:
- Asimetría nodular en mama derecha, sin traducción ecográfica.
- Calcificaciones con caracteres benignos en ambas mamas.
Última ecografía mamaria con la que contamos informa ectasia ductal izquierda.
- BI-RADS ® 2 (según la ACR).
RECOMENDACIONES:
- Se sugiere correlación con ecografía mamaria actualizada y control mamográfico anual.